EDAD: 52 años
MOTIVO: Control
ANTECEDENTES FAMILIARES: No
TERAPIA HORMONAL: No
FUM: hace 3 años
HIJOS: 1

MAMOGRAFÍA DIGITAL BILATERAL CRÁNEO-CAUDAL Y MEDIO LATERAL OBLÍCUAS
NO SE OBSERVAN ALTERACIONES CUTÁNEAS NI DEL MAMELÓN.
LAS MAMAS ESTÁN COMPUESTAS POR SECTORES DISPERSOS DE DENSIDAD FIBROGLANDULAR (MAMAS TIPO B).
EN EL CSE, PLANO POSTERIOR DE LA MAMA DERECHA, SE VISUALIZA UNA PEQUEÑA IMAGEN NODULAR OVALADA, ISODENSA, CIRCUNSCRITA, DE 4 MM DE DIÁMETRO MAYOR, CON CARACTERES DE GANGLIO LINFÁTICO INTRAMAMARIO.
NO SE OBSERVAN CALCIFICACIONES SOSPECHOSAS.
SE EVIDENCIAN CALCIFICACIONES PUNTIFORMES AISLADAS EN AMBAS MAMAS Y UNA ANULAR EN LA MAMA IZQUIERDA.
IMÁGENES NODULARES CON CARACTERES GANGLIONARES, EN AMBAS REGIONES PECTOAXILARES.
SIN CAMBIOS SIGNIFICATIVOS CON RESPECTO A MAMOGRAFÍA ANTERIOR REALIZADA EN FECHA 05-06-21 EN ESTE MISMO SERVICIO.
CONCLUSIÓN:
- IMAGEN NODULAR CON CARÁCTER DE GLI EN MAMA DERECHA.
- CALCIFICACIONES CON CARACTERES BENIGNOS EN AMBAS MAMAS.
- BI-RADS 2 (Según la ACR).
RECOMENDACIONES:
- SE SUGIERE CORRELACIÓN CON ECOGRAFÍA MAMARIA Y CONTROL MAMOGRÁFICO ANUAL.